Edad: 40 años
Indicación: Primer control mamográfico
Historia familiar: Prima(s)
Terapia hormonal: ACO
Última menstruación: el mes pasado
Hijos: 1

MAMOGRAFÍA DIGITALIZADA BILATERAL CRÁNEO-CAUDAL Y MEDIO LATERAL OBLÍCUAS
No se observan alteraciones cutáneas ni del pezón.
Las mamas son muy densas, lo que disminuye la sensibilidad mamográfica (tipo d).
No se observan calcificaciones sospechosas.
Imagen nodular visualizado parcialmente, con carácter ganglionar, en la región pectoaxilar izquierda.
CONCLUSIÓN:
- Mamas densas.
- Bi-rads 1 (según la ACR).
RECOMENDACIONES:
- Se sugiere ecografía mamaria debido al patrón mamográfico.